Edad: 44 años
Motivo del estudio: Control
Antecedentes familiares: No
Terapia hormonal: No
FUM: el mes pasado
Número de hijos: 0
MAMOGRAFÍA DIGITAL BILATERAL CRÁNEO-CAUDAL Y MEDIO LATERAL OBLÍCUAS
NO SE OBSERVAN ALTERACIONES CUTÁNEAS NI DEL MAMELÓN.-
LAS MAMAS SE PRESENTAN HETEROGÉNEAMENTE DENSAS QUE PODRÍA OCULTAR ALGUNOS NÓDULOS PEQUEÑOS (MAMAS TIPO C).-
NO SE OBSERVAN  CALCIFICACIONES SOSPECHOSAS.-
SE VISUALIAN CALCIFICACIONES PUNTIFORMES AISLADAS EN AMBAS MAMAS.-
EN LA REGIÓN PECTOAXILAR IZQUIERDA SE OBSERVA ESTROMA MAMARIO ESCASO, COMPATIBLE CON MAMA ECTÓPICA.-
IMÁGENES NODULARES CON CARACTERES GANGLIONARES EN AMBAS REGIONES PECTOAXILARES.-
CONCLUSIÓN:
- MAMAS CON ÁREAS DENSAS.-
- CALCIFICACIONES CON CARACTERES BENIGNOS EN AMBAS MAMAS.-
- IMAGEN SUGERENTE DE MAMA AXILAR IZQUIERDA.-
- BI-RADS 2 (Según la ACR).-
RECOMENDACIONES:
- SE SUGIERE CORRELACIÓN CON ECOGRAFÍA MAMARIA DEBIDO AL PATRÓN MAMOGRÁFICO.-